Edad: 70 años
Indicación: Paciente refiere cirugía de mama derecha
Antecedentes familiares: Prima(s)
Tratamiento hormonal: No
Última menstruación: hace 19 años
Hijos: 4

MAMOGRAFÍA DIGITAL BILATERAL CRÁNEO-CAUDAL Y MEDIO LATERAL OBLÍCUAS
LAS MAMAS ESTÁN COMPUESTAS POR SECTORES DISPERSOS DE DENSIDAD FIBROGLANDULAR (MAMAS TIPO B).
EN EL CSE DE LA MAMA DERECHA, SE VISUALIZA LIGERA RETRACCIÓN CUTÁNEA, A CORRELACIONAR CON ANTECEDENTE QUIRÚRGICO.
NO SE OBSERVAN CALCIFICACIONES SOSPECHOSAS.
SE EVIDENCIAN CALCIFICACIONES AISLADAS CON CARACTERES DE BENIGNIDAD EN AMBAS MAMAS.
LAS REGIONES PECTOAXILARES ABARCADAS SE PRESENTAN LIBRES.
CONCLUSIÓN:
- BI-RADS 2 (Según la ACR).
RECOMENDACIONES:
- SE SUGIERE CONTROL MAMOGRÁFICO ANUAL.